Edad: 45 años
Motivo: Prótesis mamaria bilateral - Control
Antecedentes familiares: Tía(s)
Terapia hormonal: No
Última menstruación: el mes pasado
Hijos: 3
MAMOGRAFÍA DIGITAL BILATERAL CRÁNEO-CAUDAL Y MEDIO LATERAL OBLÍCUAS
Mamas con prótesis de ubicación retroglandular.
Las mamas son heterogéneamente densas, que podrían ocultar algunos nódulos pequeños (mamas tipo c).
Los implantes se presentan íntegros, sin deformaciones ni desplazamientos
No se evidencian calcificaciones sospechosas.
Se visualizan calcificaciones redondeadas aisladas en ambas mamas.
Imagen nodular con carácter ganglionar en la región pectoaxilar izquierda.
Sin cambios significativos con respecto a mamografía anterior de fecha 21-10-21.
Ecografía mamaria realizada el 20-08-19 informa estudio sin particularidades.
CONCLUSIÓN:
-   MAMAS CON PROTESIS.
-   MAMAS CON ÁREAS DENSAS.
-   CALCIFICACIONES CON CARACTERES BENIGNOS EN AMBAS MAMAS.
-  BI-RADS 2 (Según la ACR).
RECOMENDACIONES:
- SUERIMOS CORRELACIÓN CON ECOGRAFÍA MAMARIA ACTUALIZADA Y CONTROL ANUAL.